Edad: 41 años
Motivo del estudio: Control
Antecedentes familiares: Tía(s)
Terapia hormonal: T4
FUM: este mes
Número de hijos: 2

MAMOGRAFÍA DIGITALIZADA BILATERAL CRÁNEO-CAUDAL Y MEDIO LATERAL OBLÍCUAS
No se observan alteraciones cutáneas ni del pezón.
Las mamas son muy densas, lo que disminuye la sensibilidad mamográfica (ACR tipo d).
En ambas mamas impresionan asimetrías nodulares, las cuales requerirán de evaluación ecográfica complementaria.
No se visualizan calcificaciones sospechosas de malignidad.
Se evidencian calcificaciones puntiformes aisladas en ambas mamas.
Imágenes nodulares visualizados parcialmente, con caracteres ganglionares, en ambas regiones pectoaxilares.
No se cuenta con estudios anteriores para informe comparativo.
CONCLUSIÓN Y VALORACIÓN:
- Mamas densas.
- Asimetrías nodulares en ambas mamas.
- Calcificaciones con caracteres benignos en ambas mamas.
- BI-RADS ® 0 (según la ACR).
RECOMENDACIONES:
- Se sugiere ecografía mamaria para posterior recategorización.